Edad: 47 años
Motivo del estudio: Control
Historia familiar: No
Terapia hormonal: ACO
FUM: este mes
Hijos: 3

MAMOGRAFÍA DIGITALIZADA BILATERAL CRÁNEO-CAUDAL Y MEDIO LATERAL OBLÍCUAS
NO SE OBSERVAN ALTERACIONES CUTÁNEAS NI DEL PEZÓN.
LAS MAMAS SE PRESENTAN HETEROGÉNEAMENTE DENSAS QUE PODRÍA OCULTAR ALGUNOS NÓDULOS PEQUEÑOS (MAMAS TIPO C).
EN EL CSE, PLANO POSTERIOR DE LA MAMA DERECHA, SE VISUALIZA UNA IMAGEN NODULAR OVALADA, ISODENSA, CIRCUNSCRITA, DE 6 MM DE DIÁMETRO MAYOR, CON CARACTERES DE GANGLIO LINFÁTICO INTRAMAMARIO.
NO SE OBSERVAN CALCIFICACIONES SOSPECHOSAS.
SE EVIDENCIAN CALCIFICACIONES REDONDEADAS AISLADAS EN AMBAS MAMAS.
IMÁGENES NODULARES CON CARACTERES GANGLIONARES EN AMBAS REGIONES PECTOAXILARES.
OBS: EN LA INCIDENCIAS DEL LADO IZQUIERDO SE EVIDENCIAN MÚLTIPLES IMÁGENES DENSAS LINEALES Y PUNTIFORMES, QUE CORRESPONDERÍAN A DEFECTOS ARTEFACTUALES.
CONCLUSIÓN:
- MAMAS CON ÁREAS DENSAS.
- IMAGEN NODULAR CON CARÁCTER DE GLI EN MAMA DERECHA.
- CALCIFICACIONES CON CARACTERES BENIGNOS EN AMBAS MAMAS.
- BI-RADS 2 (Según la ACR).
RECOMENDACIONES:
- SE SUGIERE CORRELACIÓN CON ECOGRAFÍA MAMARIA DEBIDO AL PATRÓN MAMOGRÁFICO.